Edad: 58 años
Indicación: Ecografía mamaria de fecha 07-08-19 informa papilomas intraductales benignos en mama izquierda. - Biopsia de mama izquierda hace tres años.
Historia familiar: Tía(s)
Tratamiento hormonal: No
Última menstruación: hace 2 meses
Número de hijos: 11

MAMOGRAFÍA DIGITAL BILATERAL CRÁNEO-CAUDAL Y MEDIO LATERAL OBLÍCUAS
LAS MAMAS ESTÁN COMPUESTAS POR SECTORES DISPERSOS DE DENSIDAD FIBROGLANDULAR (MAMAS TIPO B).
EN LA REGIÓN RETROARELAR DE LA MAMA IZQUIERDA, SE VISUALIZAN DOS IMÁGENES DE DENSIDAD METÁLICA, COMPATIBLES CON CLIPS QUIRÚRGICOS.
NO SE OBSERVAN CALCIFICACIONES SOSPECHOSAS.
SE EVIDENCIAN CALCIFICACIONES VASCULARES INCIPIENTES Y PUNTIFORMES AISLADAS EN AMBAS MAMAS.
IMÁGENES NODULARES CON CARACTERES GANGLIONARES EN AMBAS REGIONES PECTOAXILARES.
SIN CAMBIOS SIGNIFICATIVOS CON RESPECTO A MAMOGRAFÍA ANTERIOR REALIZADA EN FECHA 26-02-21 EN ESTE MISMO SERVICIO.
CONCLUSIÓN:
- CALCIFICACIONES CON CARACTERES BENIGNOS EN AMBAS MAMAS.
- BI-RADS 2 (Según la ACR).
RECOMENDACIONES:
- SE SUGIERE CORRELACIÓN CON ECOGRAFÍA MAMARIA ACTUALIZADA Y CONTROL MAMOGRÁFICO ANUAL.